Edad: 42 años
Motivo: Control
Antecedentes familiares: No
Tratamiento hormonal: Si
FUM: hace 3 años
Número de hijos: 1
MAMOGRAFÍA DIGITAL BILATERAL CRÁNEO-CAUDAL Y MEDIO LATERAL OBLÍCUAS
NO SE OBSERVAN ALTERACIONES CUTÁNEAS NI DEL MAMELÓN.
LAS MAMAS ESTÁN COMPUESTAS POR SECTORES DISPERSOS DE DENSIDAD FIBROGLANDULAR (MAMAS TIPO B).
EN LA INCIDENCIA CC, REGIÓN INTERNA, PLANO POSTERIOR DE LA MAMA DERECHA, SE VISUALIZA UN ÁREA DE ASIMETRÍA, DE ASPECTO NODULAR, DE 7 MM DE DIÁMETRO MAYOR, YA EVIDENCIADA EN MAMOGRAFÍA ANTERIOR DE FECHA 14-09-20.
NO SE OBSERVAN CALCIFICACIONES SOSPECHOSAS.
IMAGEN NODULAR CON CARÁCTER GANGLIONAR EN LA REGIÓN PECTOAXILAR IZQUIERDA.
CONCLUSIÓN:
- ÁREA DE ASIMETRÍA DE ASPECTO NODULAR EN MAMA DERECHA.
- BI-RADS 0 (Según la ACR). Requerirá de estudio complementario.
RECOMENDACIONES:
- SE SUGIERE ECOGRAFÍA MAMARIA PARA POSTERIOR RECATEGORIZACIÓN.